Edad: 50 años
Indicación: Primer control mamográfico
Antecedentes familiares: Madre
Tratamiento hormonal: No
Última menstruación: hace 1 año
Número de hijos: 2

MAMOGRAFÍA DIGITALIZADA BILATERAL CRÁNEO-CAUDAL Y MEDIO LATERAL OBLÍCUAS
NO SE OBSERVAN ALTERACIONES CUTÁNEAS NI DEL PEZÓN.
LAS MAMAS SE PRESENTAN HETEROGÉNEAMENTE DENSAS QUE PODRÍA OCULTAR ALGUNOS NÓDULOS PEQUEÑOS (MAMAS TIPO C).
EN EL CII, REGIÓN INFRA AREOLAR, PLANO ANTERIOR DE LA MAMA IZQUIERDA, SE VISUALIZA UNA OPACIDAD NODULAR OVALADA, ISODENSA, CIRCUNSCRITA, DE 10 MM DE DIÁMETRO MAYOR.
NO SE OBSERVAN CALCIFICACIONES SOSPECHOSAS.
IMAGEN NODULAR CON CARÁCTER GANGLIONAR EN LA REGIÓN PECTOAXILAR DERECHA.
CONCLUSIÓN:
- MAMAS CON ÁREAS DENSAS.
- OPACIDAD NODULAR DE NATURALEZA A DETERMINAR EN MAMA IZQUIERDA.
- BI-RADS 0 (Según la ACR). Requerirá de estudio complementario.
RECOMENDACIONES:
- SE SUGIERE ECOGRAFÍA MAMARIA PARA POSTERIOR RECATEGORIZACIÓN.